Edad: 69 años
Indicación: Primer control mamográfico
Historia familiar: No
Tratamiento hormonal: No
Última menstruación: hace 19 años
Número de hijos: 5
MAMOGRAFÍA DIGITAL BILATERAL CRÁNEO-CAUDAL Y MEDIO LATERAL OBLÍCUAS
NO SE OBSERVAN ALTERACIONES CUTÁNEAS NI DEL MAMELÓN.
LAS MAMAS SE PRESENTAN HETEROGÉNEAMENTE DENSAS QUE PODRÍA OCULTAR ALGUNOS NÓDULOS PEQUEÑOS (MAMAS TIPO C).
EN AMBAS MAMAS IMPRESIONAN ALGUNAS OPACIDADES NODULARES OVALADAS, ISODENSAS Y DE MÁRGENES OSCURECIDOS, QUE MIDEN ENTRE 3 Y 6 MM DE DIÁMETRO MAYOR.
EN EL CSE, PLANO MEDIO DE LA MAMA DERECHA, SE VISUALIZA UNA IMAGEN NODULAR OVALADA, ISODENSA, CIRCUNSCRITA, DE 13 MM DE DIÁMETRO MAYOR, CON UNA MACROCALCIFICACIÓN ASOCIADA, COMPATIBLE CON FIBROADENOMA INVOLUTIVO CALCIFICADO.
NO SE OBSERVAN CALCIFICACIONES SOSPECHOSAS.
SE EVIDENCIAN CALCIFICACIONES VASCULARES INCIPIENTES Y ANULARES EN AMBAS MAMAS.
IMÁGENES NODULARES CON CARACTERES GANGLIONARES EN AMBAS REGIONES PECTOAXILARES.
CONCLUSIÓN:
- MAMAS CON ÁREAS DENSAS.
- IMÁGENES NODULARES DE NATURALEZA A DETERMINAR EN AMBAS MAMAS.
- CALCIFICACIONES CON CARACTERES BENIGNOS EN AMBAS MAMAS.
- BI-RADS 0 (Según la ACR). Requerirá de estudio complementario.
RECOMENDACIONES:
- SE SUGIERE ECOGRAFÍA MAMARIA PARA POSTERIOR RECATEGORIZACIÓN.